Edad: 56 años
Motivo del estudio: Control
Historia familiar: No
Tratamiento hormonal: No
Última menstruación: hace 5 años
Número de hijos: 3
MAMOGRAFÍA DIGITAL BILATERAL CRÁNEO-CAUDAL Y MEDIO LATERAL OBLÍCUAS
NO SE OBSERVAN ALTERACIONES CUTÁNEAS NI DEL MAMELÓN.
LAS MAMAS ESTÁN COMPUESTAS POR TEJIDO ADIPOSO CASI EN SU TOTALIDAD (TIPO A).
NO SE OBSERVAN CALCIFICACIONES SOSPECHOSAS.
SE EVIDENCIAN CALCIFICACIONES PUNTIFORMES AISLADAS EN AMBAS MAMAS.
IMÁGENES NODULARES CON CARACTERES GANGLIONARES, EN AMBAS REGIONES PECTOAXILARES.
SIN CAMBIOS SIGNIFICATIVOS CON RESPECTO A MAMOGRAFÍAS ANTERIORES REALIZAS EN EL 2018, 2019, 2020 Y 2021 EN ESTE MISMO SERVICIO.
CONCLUSIÓN:
- CALCIFICACIONES CON CARACTERES BENIGNOS EN AMBAS MAMAS.
- BI-RADS 2 (Según la ACR).
RECOMENDACIONES:
- SE SUGIERE CONTROL MAMOGRÁFICO ANUAL.